EDAD: 61 años
MOTIVO DEL ESTUDIO: Control
HISTORIA FAMILIAR: No
TRATAMIENTO HORMONAL: No
FUM: hace 7 años
HIJOS: 6

MAMOGRAFÍA DIGITAL BILATERAL CRÁNEO-CAUDAL Y MEDIO LATERAL OBLÍCUAS
NO SE OBSERVAN ALTERACIONES CUTÁNEAS NI DEL MAMELÓN.
LAS MAMAS ESTÁN COMPUESTAS POR SECTORES DISPERSOS DE DENSIDAD FIBROGLANDULAR (MAMAS TIPO B).
NO SE OBSERVAN CALCIFICACIONES SOSPECHOSAS.
SE VISUALIZAN CALCIFICACIONES VASCULARES INCIPIENTES EN AMBAS MAMAS.
IMÁGENES NODULARES CON CARACTERES GANGLIONARES EN AMBAS REGIONES PECTOAXILARES.
REGIÓN PECTOAXILAR DERECHA LIGERAMENTE PROMINENTE, A EXPENSAS DE TEJIDO ADIPOSO.
CONCLUSIÓN:
- CALCIFICACIONES CON CARACTERES BENIGNOS EN AMBAS MAMAS.
- BI-RADS 2 (Según la ACR).
RECOMENDACIONES:
- SE SUGIERE CONTROL MAMOGRÁFICO ANUAL.